Edad: 68 años
Indicación: Mastalgia derecha - Control
Historia familiar: No
Tratamiento hormonal: No
Última menstruación: hace 14 años
Número de hijos: 10

MAMOGRAFÍA DIGITALIZADA BILATERAL CRÁNEO-CAUDAL Y MEDIO LATERAL OBLÍCUAS
NO SE OBSERVAN ALTERACIONES CUTÁNEAS NI DEL PEZÓN.
LAS MAMAS ESTÁN COMPUESTAS POR SECTORES DISPERSOS DE DENSIDAD FIBROGLANDULAR (MAMAS TIPO B).
EN EL PLANO MEDIO DE AMBAS MAMAS, SE VISUALIZAN DOS IMÁGENES NODULARES OVALADAS, ISODENSAS, CIRCUNSCRITAS, LA DEL LADO DERECHO EN EL CSE, DE  5 MM, Y LA DEL LADO IZQUIERDO, EN LA UNIÓN DE CUADRANTES EXTERNOS, DE 8 MM DE DIÁMETRO MAYOR.
NO SE OBSERVAN CALCIFICACIONES SOSPECHOSAS.
SE EVIDENCIAN CALCIFICACIONES VASCULARES EN AMBAS MAMAS.
IMÁGENES NODULARES CON CARACTERES GANGLIONARES, EN AMBAS REGIONES PECTOAXILARES.
REGIÓN PECTOAXILAR IZQUIERDA LIGERAMENTE PROMINENTE, A EXPENSAS DE TEJIDO ADIPOSO.
SIN CAMBIOS SIGNIFICATIVOS CON RESPECTO A MAMOGRAFÍA ANTERIOR.
CONCLUSIÓN:
- IMÁGENES NODULARES DE NATURALEZA A DETERMINAR EN AMBAS MAMAS.
- CALCIFICACIONES CON CARACTERES BENIGNOS EN AMBAS MAMAS.
- BI-RADS 0 (Según la ACR). Requerirá de estudio complementario.
RECOMENDACIONES:
- SE SUGIERE ECOGRAFÍA MAMARIA PARA POSTERIOR RECATEGORIZACIÓN.